Edad: 62 años
Motivo: Control
Historia familiar: No
Terapia hormonal: No
Última menstruación: hace 14 años
Hijos: 3
MAMOGRAFÍA DIGITAL BILATERAL CRÁNEO-CAUDAL Y MEDIO LATERAL OBLÍCUAS
NO SE OBSERVAN ALTERACIONES CUTÁNEAS NI DEL MAMELÓN.
LAS MAMAS ESTÁN COMPUESTAS POR SECTORES DISPERSOS DE DENSIDAD FIBROGLANDULAR (MAMAS TIPO B).
NO SE OBSERVAN CALCIFICACIONES SOSPECHOSAS.
SE VISUALIZAN CALCIFICACIONES VASCULARES INCIPIENTES Y PUNTIFORMES AISLADAS EN AMBAS MAMAS.
IMÁGENES NODULARES CON CARACTERES GANGLIONARES EN AMBAS REGIONES PECTOAXILARES.
EN ESTUDIO ACTUAL SE OBSERVA UNA LIGERA DISMINUCIÓN DE LA DENSIDAD MAMARIA, EN COMPARACIÓN CON MAMOGRAFÍA ANTERIOR REALIZADA EN FECHA 19-06-18.
ECOGRAFÍA MAMARIA DEL 19-06-18 INFORMA ESTUDIO DENTRO DE LOS PARÁMETROS NORMALES.
CONCLUSIÓN:
- CALCIFICACIONES CON CARACTERES BENIGNOS EN AMBAS MAMAS.
- BI-RADS 2 (Según la ACR).
RECOMENDACIONES:
- SE SUGIERE CORRELACIÓN CON ECOGRAFÍA MAMARIA ACTUALIZADA Y CONTROL MAMOGRÁFICO ANUAL.